EDAD: 50 años
MOTIVO DEL ESTUDIO: Control pre-Qx.
HISTORIA FAMILIAR: No
TRATAMIENTO HORMONAL: No
FUM: hace 8 años
HIJOS: 1
MAMOGRAFÍA DIGITAL BILATERAL CRÁNEO-CAUDAL Y MEDIO LATERAL OBLÍCUAS
NO SE OBSERVAN ALTERACIONES CUTÁNEAS.
LAS MAMAS ESTÁN COMPUESTAS POR SECTORES DISPERSOS DE DENSIDAD FIBROGLANDULAR (MAMAS TIPO B).
EN LA REGIÓN RETROAREOLAR, PLANO ANTERIOR DE LA MAMA IZQUIERDA, SE OBSERVA UNA IMAGEN NODULAR OVALADA, ISODENSA, CIRCUNSCRITA, DE 12 MM DE DIÁMETRO MAYOR, LA CUAL SEGÚN ECOGRAFÍA MAMARIA DE FECHA 10-04-18 CORRESPONDERÍA A LIPOMA.
NO SE OBSERVAN CALCIFICACIONES SOSPECHOSAS.
IMÁGENES NODULARES CON CARACTERES GANGLIONARES DE ASPECTO HABITUAL, EN LA REGIÓN PECTOAXILAR IZQUIERDA.
CONCLUSIÓN:
CORRESPONDE A BI-RADS 2 (SEGÚN LA ACR).
RECOMENDACIONES:
- SE SUGIERE CORRELACIÒN CON ECOGRAFÌA ACTUALIZADA Y CONTROLES SEGÚN CRITERIO DEL MÉDICO TRATANTE.